Edad: 44 años
Indicación: Mastalgia izquierda
Antecedentes familiares: No
Terapia hormonal: ACO
FUM: este mes
Número de hijos: 4

MAMOGRAFÍA DIGITALIZADA BILATERAL CRÁNEO-CAUDAL Y MEDIO LATERAL OBLÍCUAS
Las mamas están compuestas por sectores dispersos de densidad fibroglandular (ACR tipo b).
En unión de cuadrantes de la mama izquierda, se observa área de asimetría focal, asociada a engrosamiento trabecular difuso.
No se visualizan calcificaciones sospechosas.
Imágenes nodulares visualizados parcialmente, con caracteres ganglionares, en ambas regiones pectoaxilares, la del lado izquierdo impresiona de densidad aumentada.
CONCLUSIÓN:
- BI-RADS ® 0 (según la ACR).
RECOMENDACIONES:
- Se sugiere ecografía mamaria para posterior recategorización.